EDAD: 79 años
INDICACIÓN: Control
HISTORIA FAMILIAR: No
TRATAMIENTO HORMONAL: No
ÚLTIMA MENSTRUACIÓN: hace 32 años
HIJOS: 5
MAMOGRAFÍA DIGITAL BILATERAL CRÁNEO-CAUDAL Y MEDIO LATERAL OBLÍCUAS
NO SE OBSERVAN ALTERACIONES CUTÁNEAS NI DEL MAMELÓN.
LAS MAMAS ESTÁN COMPUESTAS POR SECTORES DISPERSOS DE DENSIDAD FIBROGLANDULAR (MAMAS TIPO B).
NO SE OBSERVAN CALCIFICACIONES SOSPECHOSAS.
SE VISUALIZAN CALCIFICACIONES VASCULARES Y PUNTIFORMES AISLADAS EN AMBAS MAMAS.
IMÁGENES NODULARES CON CARACTERES GANGLIONARES, EN AMBAS REGIONES PECTOAXILARES.
CONCLUSIÓN:
- CALCIFICACIONES CON CARACTERES BENIGNOS EN AMBAS MAMAS.
- BI-RADS 2 (Según la ACR).
RECOMENDACIONES:
- SE SUGIERE CONTROLES SEGÚN CRITERIO DEL MÉDICO TRATANTE.